EDAD: 49 años
INDICACIÓN: Control
HISTORIA FAMILIAR: Tía(s)
TRATAMIENTO HORMONAL: No
ÚLTIMA MENSTRUACIÓN: hace 1 año
HIJOS: 4

MAMOGRAFÍA DIGITAL BILATERAL CRÁNEO-CAUDAL Y MEDIO LATERAL OBLÍCUAS
NO SE OBSERVAN ALTERACIONES CUTÁNEAS NI DEL MAMELÓN.
LAS MAMAS ESTÁN COMPUESTAS POR TEJIDO ADIPOSO CASI EN SU TOTALIDAD (MAMAS TIPO A).
NO SE OBSERVAN CALCIFICACIONES SOSPECHOSAS.
IMÁGENES NODULARES CON CARACTERES GANGLIONARES, EN AMBAS REGIONES PECTOAXILARES.-
CONCLUSIÓN:
- MAMOGRAFÍA DENTRO DE LOS PARÁMETROS NORMALES PARA LA EDAD DE LA PACIENTE.
- BI-RADS 1 (Según la ACR).
RECOMENDACIONES:
- SE SUGIERE CONTROL ANUAL.